EDAD: 56 años
MOTIVO DEL ESTUDIO: Control
HISTORIA FAMILIAR: No
TRATAMIENTO HORMONAL: No
FUM: hace 3 años
NÚMERO DE HIJOS: 2

MAMOGRAFÍA DIGITAL BILATERAL CRÁNEO-CAUDAL Y MEDIO LATERAL OBLÍCUAS
NO SE OBSERVAN ALTERACIONES CUTÁNEAS NI DEL MAMELÓN.
LAS MAMAS ESTÁN COMPUESTAS POR SECTORES DISPERSOS DE DENSIDAD FIBROGLANDULAR (MAMAS TIPO B).
NO SE OBSERVAN CALCIFICACIONES SOSPECHOSAS.
SE EVIDENCIAN CALCIFICACIONES PUNTIFORMES AISLADAS EN AMBAS MAMAS.
EN AMBAS REGIONES PECTOAXILARES SE VISUALIZA ESTROMA MAMARIO, COMPATIBLE CON MAMA SUPERNUMERARIA TIPO IV (CLASIFICACIÓN DE KAJAVA).
IMÁGENES NODULARES CON CARACTERES GANGLIONARES EN AMBAS REGIONES PECTOAXILARES.
CONCLUSIÓN:
- CALCIFICACIONES CON CARACTERES BENIGNOS EN AMBAS MAMAS.
- IMAGEN COMPATIBLE CON MAMA AXILAR BILATERAL
- BI-RADS 2 (Según la ACR).
RECOMENDACIONES:
- SE SUGIERE CORRELACIÓN CON ECOGRAFÍA MAMARIA Y CONTROL MAMOGRÁFICO ANUAL.